Edad: 61 años
Motivo del estudio: Control
Historia familiar: No
Terapia hormonal: No
FUM: hace 11 años
Hijos: 2
MAMOGRAFÍA DIGITAL BILATERAL CRÁNEO-CAUDAL Y MEDIO LATERAL OBLÍCUAS
NO SE OBSERVAN ALTERACIONES CUTÁNEAS NI DEL MAMELÓN.
LAS MAMAS SE PRESENTAN HETEROGÉNEAMENTE DENSAS QUE PODRÍA OCULTAR ALGUNOS NÓDULOS PEQUEÑOS (MAMAS TIPO C).
EN AMBAS MAMAS IMPRESIONAN ALGUNAS OPACIDADES NODULARES OVALADAS, ISODENSAS Y DE MÁRGENES OSCURECIDOS, QUE MIDEN ENTRE 4 Y 6 MM DE DIÁMETRO MAYOR.
SE VISUALIZAN CALCIFICACIONES VASCULARES Y LINEALES GRUESAS, CON CARACTERES DE CALCIFICACIONES DUCTALES, EN AMBAS MAMAS.
IMÁGENES NODULARES CON CARACTERES GANGLIONARES EN AMBAS REGIONES PECTOAXILARES.
CONCLUSIÓN:
- MAMAS CON ÁREAS DENSAS.
- OPACIDADES NODULARES DE NATURALEZA A DETERMINAR EN AMBAS MAMAS.
- CALCIFICACIONES EN AMBAS MAMAS.
- BI-RADS 0 (Según la ACR). Requerirá de estudio complementario.
RECOMENDACIONES:
- SE SUGIERE ECOGRAFÍA MAMARIA PARA POSTERIOR RECATEGORIZACIÓN.